Edad: 37 años
Indicación: Control
Historia familiar: Tía(s)
Terapia hormonal: No
Última menstruación: el mes pasado
Número de hijos: 2

MAMOGRAFÍA DIGITALIZADA BILATERAL CRÁNEO-CAUDAL Y MEDIO LATERAL OBLÍCUAS
No se observan alteraciones cutáneas ni del pezón.
Las mamas se presentan heterogéneamente densas que podría ocultar algunos nódulos pequeños (ACR tipo c).
No se observan calcificaciones sospechosas de malignidad.
En región pectoaxilar derecha, se visualiza estroma mamario, compatible con mama supernumeraria Tipo IV (clasificación de Kajava).
Las regiones pectoaxilares abarcadas se presentan libres.
Sin cambios significativos con respecto a mamografía anterior.
CONCLUSIÓN:
- Mamas con áreas densas.
- Imagen compatible con mama axilar derecha.
- Bi-rads 1 (según la ACR).
RECOMENDACIONES:
- Se sugiere correlación con ecografía mamaria debido al patrón mamográfico y control mamográfico según criterio del médico tratante.